Edad: 43 años
Motivo: Primer control mamográfico
Antecedentes familiares: No
Terapia hormonal: ACI
FUM: el mes pasado

MAMOGRAFÍA DIGITALIZADA BILATERAL CRÁNEO-CAUDAL Y MEDIO LATERAL OBLÍCUAS
No se observan alteraciones cutáneas ni del pezón.
Las mamas están compuestas por sectores dispersos de densidad fibroglandular (ACR tipo b).
Se evidencian calcificaciones redondeadas aisladas en ambas mamas.
No se visualizan calcificaciones sospechosas de malignidad.
Las regiones pectoaxilares abarcadas se presentan libres.
No se cuenta con estudios previos para informe comparativo.
IMPRESIÓN DIAGNÓSTICA Y VALORACIÓN:
- Calcificaciones con caracteres benignos en ambas mamas.
- BI-RADS ® 2 (según la ACR).
RECOMENDACIONES:
- Se sugiere correlación con ecografía mamaria y control mamográfico anual.